Edad: 45 años
Motivo del estudio: Control
Historia familiar: No
Terapia hormonal: No
FUM: este mes
Número de hijos: 1

MAMOGRAFÍA DIGITALIZADA BILATERAL CRÁNEO-CAUDAL Y MEDIO LATERAL OBLÍCUAS
No se observan alteraciones cutáneas ni del pezón.
Las mamas se presentan heterogéneamente densas que podría ocultar algunos nódulos pequeños (mamas tipo c).
En ambas mamas se visualizan calcificaciones redondeadas difusas, algunas groseras y dispuestas en cúmulos, ya visualizadas en mamografía anterior.
Imágenes nodulares visualizados parcialmente, con caracteres ganglionares, en ambas regiones pectoaxilares.
Ecografía mamaria previa informa mamas ecográficamente normales.
CONCLUSIÓN:
- Mamas con áreas densas.
- Calcificaciones difusas en ambas mamas.
- Bi-rads 2 (según la ACR).
RECOMENDACIONES:
- Se sugiere controles según criterio del médico tratante.